Edad: 59 años
Indicación: Mastectomía izquierda - Control
Antecedentes familiares: No
Terapia hormonal: No
Última menstruación: hace 10 años
Hijos: 2
MAMOGRAFÍA DIGITAL DERECHA CRÁNEO-CAUDAL, MEDIO LATERAL OBLÍCUA Y LATERAL ESTRICTA
No se observan alteraciones cutáneas ni del pezón.
La mama está compuesta por sectores dispersos de densidad fibroglandular (tipo c).
No se observan calcificaciones sospechosas.
Se visualizan calcificaciones puntiformes aisladas.
Imágenes nodulares con caracteres ganglionares en la región pectoaxilar.
Sin cambios significativos con respecto a mamografía anterior.
CONCLUSIÓN:
- Calcificaciones con caracteres benignos.
- Bi-rads 2 (según la ACR).
RECOMENDACIONES:
- Se sugiere correlación con ecografía mamaria y control mamográfico anual.